Edad: 40 años
Motivo: Secreción serosa por ambos pezones
Historia familiar: No
Tratamiento hormonal: No
FUM: el mes pasado
Hijos: 1
MAMOGRAFÍA DIGITALIZADA BILATERAL CRÁNEO-CAUDAL Y MEDIO LATERAL OBLÍCUAS
No se observan alteraciones cutáneas ni del pezón.
Las mamas están compuestas por sectores dispersos de densidad fibroglandular (mamas tipo b).
No se observan calcificaciones sospechosas.
Se visualizan calcificaciones puntiformes aisladas en ambas mamas y una calcificación anular en la mama izquierda.
Imágenes nodulares con caracteres ganglionares en ambas regiones pectoaxilares.
CONCLUSIÓN:
- Calcificaciones con caracteres benignos en ambas mamas.
- Bi-rads 2 (según la ACR).
RECOMENDACIONES:
- Se sugiere correlación con ecografía mamaria debido al antecedente de la paciente y controles según criterio del médico tratante.